EDAD: 56 años
INDICACIÓN: Control
ANTECEDENTES FAMILIARES: Abuela(s)
TRATAMIENTO HORMONAL: No
FUM: hace 14 años
NÚMERO DE HIJOS: 4
MAMOGRAFÍA DIGITAL BILATERAL CRÁNEO-CAUDAL Y MEDIO LATERAL OBLÍCUAS
NO SE OBSERVAN ALTERACIONES CUTÁNEAS NI DEL MAMELÓN.-
LAS MAMAS SE PRESENTAN HETEROGÉNEAMENTE DENSAS QUE PODRÍA OCULTAR ALGUNOS NÓDULOS PEQUEÑOS (MAMAS TIPO C).-
NO SE OBSERVAN  CALCIFICACIONES SOSPECHOSAS.-
SE VISUALIZAN CALCIFICACIONES PUNTIFORMES AISLADAS EN AMBAS MAMAS.-
IMÁGENES NODULARES CON CARACTERES GANGLIONARES DE ASPECTO HABITUAL EN AMBAS REGIONES PECTOAXILARES.-
ECOGRAFÍA MAMARIA DE FECHA 19-11-19 INFORMA QUISTE SIMPLE EN MAMA IZQUIERDA.-
CONCLUSIÓN:
- MAMAS CON ÁREAS DENSAS.-
- CALCIFICACIONES CON CARACTERES BENIGNOS EN AMBAS MAMAS.-
- BI-RADS 2 (Según la ACR).-
RECOMENDACIONES:
- SE SUGIERE CORRELACIÓN CON ECOGRAFÍA MAMARIA ACTUALIZADA Y CONTROLES HABITUALES.-